Edad: 66 años
Motivo del estudio: Control
Antecedentes familiares: No
Tratamiento hormonal: T4
Última menstruación: hace 16 años
Número de hijos: 4

MAMOGRAFÍA DIGITALIZADA BILATERAL CRÁNEO-CAUDAL Y MEDIO LATERAL OBLÍCUAS
No se observan alteraciones cutáneas ni del pezón.
Las mamas están compuestas por sectores dispersos de densidad fibroglandular (ACR tipo b).
En el CSE, plano medio de la mama izquierda, se visualiza una pequeña imagen nodular ovalada, isodensa, circunscrita, de 5 mm de diámetro mayor, con caracteres de ganglio linfático intramamario.
No se visualizan calcificaciones sospechosas de malignidad.
Se evidencian calcificaciones puntiformes aisladas en ambas mamas.
Imágenes nodulares con caracteres ganglionares en ambas regiones pectoaxilares, el del lado izquierdo parcialmente visualizado.
Regiones pectoaxilares ligeramente prominentes, a expensas de tejido adiposo.
No se cuenta con estudios previos para informe comparativo.
CONCLUSIÓN Y VALORACIÓN:
- Imagen nodular con carácter de GLI en la mama izquierda.
- Calcificaciones con caracteres benignos en ambas mamas.
- BI-RADS ® 2 (según la ACR).
RECOMENDACIONES:
- Se sugiere correlación con ecografía mamaria y control mamográfico anual.